Edad: 56 años
Motivo del estudio: Control
Antecedentes familiares: No
Tratamiento hormonal: No
Última menstruación: este mes
Número de hijos: 2
MAMOGRAFÍA DIGITAL BILATERAL CRÁNEO-CAUDAL Y MEDIO LATERAL OBLÍCUAS
NO SE OBSERVAN ALTERACIONES CUTÁNEAS NI DEL MAMELÓN.
LAS MAMAS ESTÁN COMPUESTAS POR SECTORES DISPERSOS DE DENSIDAD FIBROGLANDULAR (MAMAS TIPO B).
NO SE OBSERVAN CALCIFICACIONES SOSPECHOSAS.
IMÁGENES NODULARES CON CARACTERES GANGLIONARES EN LA REGIÓN PECTOAXILAR IZQUIERDA.
CONCLUSIÓN:
- MAMOGRAFÍA DENTRO DE LOS PARÁMETROS NORMALES PARA LA EDAD DE LA PACIENTE.
- BI-RADS 1 (Según la ACR).
RECOMENDACIONES:
- SE SUGIERE CORRELACIÓN CON ECOGRAFÍA MAMARIA Y CONTROL MAMOGRÁFICO ANUAL.